Edad: 63 años
Motivo del estudio: Control
Historia familiar: No
Tratamiento hormonal: T4
FUM: hace 21 años
Hijos: 4

MAMOGRAFÍA DIGITALIZADA BILATERAL CRÁNEO-CAUDAL Y MEDIO LATERAL OBLÍCUAS
No se observan alteraciones cutáneas ni del pezón.
Las mamas están compuestas por sectores dispersos de densidad fibroglandular (ACR tipo b).
Se evidencian calcificaciones puntiformes aisladas en ambas mamas.
No se visualizan calcificaciones sospechosas de malignidad.
Imágenes nodulares visualizados parcialmente, con caracteres ganglionares, en la región pectoaxilar derecha.
No se cuenta con estudios previos para informe comparativo.
CONCLUSIÓN Y VALORACIÓN:
- Calcificaciones con caracteres benignos en ambas mamas.
- BI-RADS ® 2 (según la ACR).
RECOMENDACIONES:
- Se sugiere control anual.